Edad: 59 años
Indicación: Control
Antecedentes familiares: No
Tratamiento hormonal: No
FUM: hace 9 años
Número de hijos: 5
MAMOGRAFÍA DIGITAL BILATERAL CRÁNEO-CAUDAL Y MEDIO LATERAL OBLÍCUAS
NO SE OBSERVAN ALTERACIONES CUTÁNEAS NI DEL MAMELÓN.
LAS MAMAS ESTÁN COMPUESTAS POR SECTORES DISPERSOS DE DENSIDAD FIBROGLANDULAR (MAMAS TIPO B).
NO SE OBSERVAN CALCIFICACIONES SOSPECHOSAS.
SE VISUALIZAN CALCIFICACIONES VASCULARES INCIPIENTES Y PUNTIFORMES AISLADAS EN AMBAS MAMAS Y UNA ANULAR EN LA MAMA IZQUIERDA.
IMÁGENES NODULARES VISUALIZADAS PARCIALMENTE, CON CARACTERES GANGLIONARES DE ASPECTO HABITUAL, EN AMBAS REGIONES PECTOAXILARES.
CONCLUSIÓN:
- CALCIFICACIONES CON CARACTERES BENIGNOS EN AMBAS MAMAS.
- BI-RADS 2 (Según la ACR).
RECOMENDACIONES:
- SE SUGIERE CONTROL ANUAL.